Edad: 42 años
Indicación: Mamas con prótesis
Historia familiar: No
Terapia hormonal: No
Última menstruación: este mes
Hijos: 0
MAMOGRAFÍA DIGITALIZADA BILATERAL CRÁNEO-CAUDAL Y MEDIO LATERAL OBLÍCUAS
Mamas con prótesis de ubicación retroglandular.
Las mamas están compuestas por sectores dispersos de densidad fibroglandular (mamas tipo b).
Los implantes se presentan íntegros, sin deformaciones ni desplazamientos
No se evidencian calcificaciones sospechosas.
Se visualizan calcificaciones puntiformes aisladas en ambas mamas.
Las regiones pectoaxilares abarcadas se presentan libres.
CONCLUSIÓN:
-   Mamas con prótesis.
-   Calcificaciones con caracteres benignos en ambas mamas.
-   Bi-rads 2 (según la ACR).
RECOMENDACIONES:
- Sugerimos correlación con ecografía mamaria y controles según criterio del médico tratante.